Edad: 51 años
Motivo del estudio: Control
Historia familiar: No
Terapia hormonal: No
FUM: hace 5 años
Hijos: 3

MAMOGRAFÍA DIGITAL BILATERAL CRÁNEO-CAUDAL Y MEDIO LATERAL OBLÍCUAS
NO SE OBSERVAN ALTERACIONES CUTÁNEAS. IMPRESIONA PEZÓN UMBILICADO BILATERAL, MÁS ACENTUADO DEL LADO DERECHO.-
LAS MAMAS SE PRESENTAN HETEROGÉNEAMENTE DENSAS QUE PODRÍA OCULTAR ALGUNOS NÓDULOS PEQUEÑOS (MAMAS TIPO C).-
NO SE OBSERVAN  CALCIFICACIONES SOSPECHOSAS.-
SE VISUALIZAN CALCIFICACIONES REDONDEADAS Y PUNTIFORMES AISLADAS EN AMBAS MAMAS.-
IMÁGENES NODULARES CON CARACTERES GANGLIONARES EN AMBAS REGIONES PECTOAXILARES.-
SIN CAMBIOS SIGNIFICATIVOS CON RESPECTO A MAMOGRAFÍA ANTERIOR DEL 17-10-17.-
ECOGRAFÍA MAMARIA DE FECHA 28-11-17 INFORMA ESTUDIO DENTRO DE LOS PARÁMETROS NORMALES.-
CONCLUSIÓN:
- MAMAS CON ÁREAS DENSAS.-
- CALCIFICACIONES CON CARACTERES BENIGNOS EN AMBAS MAMAS.-
- BI-RADS 2 (Según la ACR).-
RECOMENDACIONES:
- SE SUGIERE CORRELACIÓN CON ECOGRAFÍA MAMARIA ACTUALIZADA DEBIDO AL PATRÓN MAMOGRÁFICO.-